EDAD: 36 años
MOTIVO DEL ESTUDIO: Control
HISTORIA FAMILIAR: No
TRATAMIENTO HORMONAL: No
FUM: el mes pasado
NÚMERO DE HIJOS: 2

MAMOGRAFÍA DIGITAL BILATERAL CRÁNEO-CAUDAL Y MEDIO LATERAL OBLÍCUAS
NO SE OBSERVAN ALTERACIONES CUTÁNEAS NI DEL MAMELÓN.
LAS MAMAS SON MUY DENSAS, LO QUE DISMINUYE LA SENSIBILIDAD MAMOGRÁFICA (MAMAS TIPO D).
EN EL CSI, PLANO MEDIO DE LA MAMA IZQUIERDA, SE VISUALIZA UN ÁREA DE ASIMETRÍA FOCAL DE ASPECTO NODULAR, DE 15 MM DE DIÁMETRO, LA CUAL REQUERIRÁ DE ESTUDIO COMPLEMENTARIO.
NO SE OBSERVAN CALCIFICACIONES SOSPECHOSAS.
IMÁGENES NODULARES CON CARACTERES GANGLIONARES EN AMBAS REGIONES PECTOAXILARES.
CONCLUSIÓN:
- MAMAS DENSAS.
- ÁREA DE DENSIDAD FOCAL ASIMÉTRICA DE ASPECTO NODULAR EN MAMA IZQUIERDA.
- BI-RADS 0 (Según la ACR). Requerirá de estudio complementario.
RECOMENDACIONES:
- SE SUGIERE ECOGRAFÍA MAMARIA PARA POSTERIOR RECATEGORIZACIÓN.